Edad: 49 años
Motivo del estudio: Control
Historia familiar: No
Tratamiento hormonal: No
Última menstruación: este mes
Hijos: 0
MAMOGRAFÍA DIGITALIZADA BILATERAL CRÁNEO-CAUDAL Y MEDIO LATERAL OBLÍCUAS
No se observan alteraciones cutáneas ni del pezón.
Las mamas están compuestas por sectores dispersos de densidad fibroglandular, observándose mayor confluencia estromal en ambos cuadrantes superoexternos (ACR tipo b).
En la unión de cuadrantes superiores, plano anterior de la mama derecha, impresiona un área de asimetría focal, ya visualizada en mamografía anterior y la cual no presenta cambios.
Se evidencian calcificaciones puntiformes aisladas en ambas mamas.
No se visualizan calcificaciones sospechosas de malignidad.
Imágenes nodulares con caracteres ganglionares en ambas regiones pectoaxilares.
CONCLUSIÓN Y VALORACIÓN:
- Área de asimetría focal en mama derecha, estable.
- Calcificaciones con caracteres benignos en ambas mamas.
- BI-RADS ® 2 (según la ACR).
RECOMENDACIONES:
- Se sugiere correlación con ecografía mamaria y control mamográfico anual.